Edad: 42 años
Motivo: Prótesis mamaria
Historia familiar: No
Tratamiento hormonal: No
Última menstruación: este mes
Hijos: 1
MAMOGRAFÍA DIGITALIZADA BILATERAL CRÁNEO-CAUDAL Y MEDIO LATERAL OBLÍCUAS
Mamas con prótesis de ubicación retropectoral.
Las mamas están compuestas por sectores dispersos de densidad fibroglandular (mamas tipo b).
Los implantes se presentan íntegros, sin deformaciones ni desplazamientos.
No se observan calcificaciones sospechosas.
Se evidencian calcificaciones puntiformes aisladas en ambas mamas.
Imágenes nodulares con caracteres ganglionares, en la región pectoaxilar izquierda.
CONCLUSIÓN:
- Mamas con prótesis.
- Calcificaciones con caracteres benignos en ambas mamas.
-  BI-RADS 2 (Según la ACR).
RECOMENDACIONES:
- Sugerimos complementar el estudio con ecografía mamaria.